Edad: 37 años
Motivo del estudio: Control
Historia familiar: Tía(s)
Terapia hormonal: No
Hijos: 3
MAMOGRAFÍA DIGITALIZADA BILATERAL CRÁNEO-CAUDAL Y MEDIO LATERAL OBLÍCUAS
No se observan alteraciones cutáneas ni del pezón.
Las mamas se presentan heterogéneamente densas que podría ocultar algunos nódulos pequeños (mamas tipo c).
No se observan calcificaciones sospechosas.
Imágenes nodulares con caracteres ganglionares en ambas regiones pectoaxilares.
Ecografía mamaria anterior informa mamas ecográficamente normales.
CONCLUSIÓN:
- Mamas con áreas densas.
- Bi-rads 1 (según la ACR).
RECOMENDACIONES:
- Se sugiere controles según criterio del médico tratante.